Edad: 59 años
Motivo del estudio: Control
Antecedentes familiares: No
Terapia hormonal: No
Última menstruación: hace 12 años
Número de hijos: 2

MAMOGRAFÍA DIGITAL BILATERAL CRÁNEO-CAUDAL Y MEDIO LATERAL OBLÍCUAS
LAS MAMAS ESTÁN COMPUESTAS POR SECTORES DISPERSOS DE DENSIDAD FIBROGLANDULAR, OBSERVÁNDOSE MAYOR CONFLUENCIA ESTROMAL EN AMBAS REGIONES RETROAREOLARES (MAMAS TIPO B).
EN LA REGIÓN RETROAREOLAR, PLANO ANTERIOR DE LA MAMA DERECHA SE VISUALIZA UN ÁREA DE ASIMETRÍA FOCAL, LA CUAL PODRÍA CORRESPONDER A UNA SUPERPOSICIÓN ESTROMAL Y ENGROSAMIENTO CUTÁNEO PERIAREOLAR, SIN CAMBIOS CON RESPECTO A MAMOGRAFÍAS ANTERIORES REALIZADAS EN 2L 2019 Y 2020.
NO SE OBSERVAN CALCIFICACIONES SOSPECHOSAS.
EN LA REGIÓN PECTOAXILAR DERECHA SE OBSERVA ESTROMA MAMARIO ESCASO, COMPATIBLE CON MAMA SUPERNUMERARIA TIPO IV (CLASIFICACIÓN DE KAJAVA).
IMÁGENES NODULARES CON CARACTERES GANGLIONARES EN AMBAS REGIONES PECTOAXILARES.
ECOGRAFÍA MAMARIA REALIZADA EN FECHA 03-02-21 INFORMA MAYOR CONFLUENCIA ESTROMAL EN REGIÓN RETROAREOLAR DERECHA Y ENGROSAMIENTO SIMÉTRICO DEL PLANO DÉRMICO AREOLAR.
CONCLUSIÓN:
- ÁREA DE DENSIDAD FOCAL ASIMÉTRICA EN MAMA DERECHA, ESTABLE Y SIN TRADUCCIÓN ECOGRÁFICA.
- IMAGEN SUGRENTE DE MAMA AXILAR DERECHA.
- BI-RADS 2 (Según la ACR).
RECOMENDACIONES:
- SE SUGIERE CORRELACIÓN CON COGRAFÍA MAMARIA ACTUALIZADA Y CONTROL MAMOGRÁFICO ANUAL.